Edad: 62 años
Motivo: Control
Antecedentes familiares: No
Tratamiento hormonal: No
FUM: hace 12 años
Hijos: 3

MAMOGRAFÍA DIGITALIZADA BILATERAL CRÁNEO-CAUDAL Y MEDIO LATERAL OBLÍCUAS
NO SE OBSERVAN ALTERACIONES CUTÁNEAS NI DEL PEZÓN.
LAS MAMAS ESTÁN COMPUESTAS POR SECTORES DISPERSOS DE DENSIDAD FIBROGLANDULAR (MAMAS TIPO B).
NO SE OBSERVAN CALCIFICACIONES SOSPECHOSAS.
SE VISUALIZAN CALCIFICACIONES VASCULARES INCIPIENTES Y PUNTIFORMES AISLADAS EN AMBAS MAMAS.
IMÁGENES NODULARES CON CARACTERES GANGLIONARES EN LA REGIÓN PECTOAXILAR IZQUIERDA.
SIN CAMBIOS SIGNIFICATIVOS CON RESPECTO A MAMOGRAFÍA ANTERIORES REALIZADAS EN EL 2019 Y 2021 EN ESTE MISMO SERVICIO.
CONCLUSIÓN:
- CALCIFICACIONES CON CARACTERES BENIGNOS EN AMBAS MAMAS.
- BI-RADS 2 (Según la ACR).
RECOMENDACIONES:
- SE SUGIERE CONTROL MAMOGRÁFICO ANUAL.